Edad: 64 años
Motivo: Control
Historia familiar: No
Tratamiento hormonal: T4
Última menstruación: hace 9 años
Hijos: 3
MAMOGRAFÍA DIGITALIZADA BILATERAL CRÁNEO-CAUDAL Y MEDIO LATERAL OBLÍCUAS
No se observan alteraciones cutáneas ni del pezón.
Las mamas están compuestas por tejido adiposo casi en su totalidad (ACR tipo a).
En el CSE de ambas mamas, se visualizan tres imágenes nodulares ovaladas, isodensas, circunscriptas, dos de ellas en el plano posterior del lado derecho, de 4 y 5 mm de diámetro mayor, y otra en el plano medio de la mama izquierda, de 6 mm de diámetro mayor, con caracteres de ganglios linfáticos intramamarios, ya delimitadas en mamografía anterior.
Se evidencian calcificaciones puntiformes aisladas en ambas mamas.
No se observan calcificaciones sospechosas de malignidad.
Imágenes nodulares con caracteres ganglionares, en ambas regiones pectoaxilares.
No se cuenta con estudios previos para informe comparativo.
CONCLUSIÓN Y VALORACIÓN:
- Imágenes nodulares con caracteres de GLI en ambas mamas.
- Calcificaciones con caracteres benignos en ambas mamas.
- BI-RADS ® 2 (según la ACR).
RECOMENDACIONES:
- Se sugiere control anual.